Edad: 56 años
Motivo del estudio: Control
Historia familiar: No
Terapia hormonal: No
FUM: hace 5 años
Número de hijos: 3
MAMOGRAFÍA DIGITALIZADA BILATERAL CRÁNEO-CAUDAL Y MEDIO LATERAL OBLÍCUAS
No se observan alteraciones cutáneas ni del pezón.
Las mamas están compuestas por tejido adiposo casi en su totalidad (tipo a).
No se observan calcificaciones sospechosas.
Se evidencian calcificaciones redondeadas aisladas en ambas mamas.
Imágenes nodulares con caracteres ganglionares en ambas regiones pectoaxilares, algunos parcialmente visualizados.
CONCLUSIÓN:
- Calcificaciones con caracteres benignos en ambas mamas.
- BI-RADS ® 2 (según la ACR).
RECOMENDACIONES:
- Se sugiere control mamográfico anual.